EDAD: 57 años
INDICACIÓN: Control
ANTECEDENTES FAMILIARES: No
TRATAMIENTO HORMONAL: T4
ÚLTIMA MENSTRUACIÓN: hace 2 años
NÚMERO DE HIJOS: 3
MAMOGRAFÍA DIGITAL BILATERAL CRÁNEO-CAUDAL Y MEDIO LATERAL OBLÍCUAS
No se observan alteraciones cutáneas ni del pezón.
Las mamas están compuestas por sectores dispersos de densidad fibroglandular (ACR tipo b).
Se evidencian calcificaciones puntiformes aisladas en ambas mamas.
No se observan calcificaciones sospechosas.
En región pectoaxilar derecha se visualiza estroma mamario escaso, compatible con mama supernumeraria Tipo IV (clasificación de Kajava).
Imágenes nodulares con caracteres ganglionares en ambas regiones pectoaxilares.
Sin cambios significativos con respecto a mamografías anteriores.
CONCLUSIÓN:
- Calcificaciones con caracteres benignos en ambas mamas.
- Imagen sugerente de mama axilar derecha.
Ecografía mamaria previa informa pequeña formación quística en la mama izquierda.
- En confrontación mamográfica y ecográfica, corresponde a Bi-rads 2 (según la ACR).
RECOMENDACIONES:
- Se sugiere control anual.